Edad: 58 años
Indicación: Control
Historia familiar: No
Terapia hormonal: No
FUM: hace 6 años
Número de hijos: 6

MAMOGRAFÍA DIGITAL BILATERAL CRÁNEO-CAUDAL Y MEDIO LATERAL OBLÍCUAS
NO SE OBSERVAN ALTERACIONES CUTÁNEAS.
LAS MAMAS ESTÁN COMPUESTAS POR SECTORES DISPERSOS DE DENSIDAD FIBROGLANDULAR (MAMAS TIPO B).
NO SE OBSERVAN CALCIFICACIONES SOSPECHOSAS.
SE VISUALIZAN CALCIFICACIONES PUNTIFORMES AISLADAS EN AMBAS MAMAS.
IMÁGENES NODULARES CON CARACTERES GANGLIONARES EN LA REGIÓN PECTOAXILAR IZQUIERDA.
CONCLUSIÓN:
- CALCIFICACIONES CON CARACTERES BENIGNOS EN AMBAS MAMAS.
- BI-RADS 2 (Según la ACR).
RECOMENDACIONES:
- SE SUGIERE CONTROL MAMOGRÁFICO ANUAL.